Edad: 46 años
Motivo: Nódulo palpable en mama izquierda
Historia familiar: No
Terapia hormonal: No
Última menstruación: este mes
Número de hijos: 0
MAMOGRAFÍA DIGITALIZADA BILATERAL CRÁNEO-CAUDAL Y MEDIO LATERAL OBLÍCUAS
No se observan alteraciones cutáneas ni del pezón.
Las mamas se presentan heterogéneamente densas que podría ocultar algunos nódulos pequeños (ACR tipo c).
En la unión de cuadrantes externos, plano medio de la mama izquierda, llama la atención una imagen nodular ovalada, isodensa y de márgenes oscurecidos, de aproximadamente 30 mm de diámetro mayor, la cual requerirá de evaluación ecográfica complementaria.
No se visualizan calcificaciones sospechosas de malignidad.
Se evidencian calcificaciones puntiformes aisladas en ambas mamas.
Imágenes nodulares con caracteres ganglionares en ambas regiones pectoaxilares.
No se cuenta con estudios previos para informe comparativo.
CONCLUSIÓN Y VALORACIÓN:
- Mamas con áreas densas.
- Imagen nodular de naturaleza a determinar en la mama izquierda.
- Calcificaciones con caracteres benignos en ambas mamas.
- BI-RADS ® 0 (según la ACR).
RECOMENDACIONES:
- Se sugiere ecografía mamaria para posterior recategorización.